Edad: 40 años
Motivo del estudio: Control
Historia familiar: No
Tratamiento hormonal: ACI
FUM: este mes
Número de hijos: 2

MAMOGRAFÍA DIGITALIZADA BILATERAL CRÁNEO-CAUDAL Y MEDIO LATERAL OBLÍCUAS
No se observan alteraciones cutáneas ni del pezón.
Las mamas son muy densas, lo que disminuye la sensibilidad mamográfica (tipo d).
En ambas mamas impresionan algunas opacidades nodulares ovaladas, isodensas y de márgenes oscurecidos, que miden entre 4 y 10 mm de diámetro mayor.
No se observan calcificaciones sospechosas.
Se evidencian calcificaciones puntiformes aisladas en ambas mamas.
Las regiones pectoaxilares abarcadas se presentan libres.
Sin cambios significativos con respecto a mamografía anterior.
CONCLUSIÓN:
- Mamas densas.
- Opacidades nodulares de naturaleza a determinar en ambas mamas.
- Calcificaciones con caracteres benignos en ambas mamas.
- Bi-rads 0 (según la ACR). Requerirá de estudio complementario.
RECOMENDACIONES:
- Se sugiere ecografía mamaria para posterior recategorización.